EDAD: 49 años
MOTIVO: Nódulo en mama derecha por mamografía - Control
ANTECEDENTES FAMILIARES: No
TERAPIA HORMONAL: No
ÚLTIMA MENSTRUACIÓN: hace 3 años
NÚMERO DE HIJOS: 2

MAMOGRAFÍA DIGITAL BILATERAL CRÁNEO-CAUDAL Y MEDIO LATERAL OBLÍCUAS
NO SE OBSERVAN ALTERACIONES CUTÁNEAS NI DEL MAMELÓN.
LAS MAMAS ESTÁN COMPUESTAS POR SECTORES DISPERSOS DE DENSIDAD FIBROGLANDULAR (MAMAS TIPO B).
NO SE OBSERVAN CALCIFICACIONES SOSPECHOSAS.
SE VISUALIZAN CALCIFICACIONES PUNTIFORMES AISLADAS EN AMBAS MAMAS.
IMÁGENES NODULARES VISUALIZADOS PARCIALMENTE, CON CARACTERES GANGLIONARES, EN AMBAS REGIONES PECTOAXILARES.
EN ESTUDIO ACTUAL NO DELIMITAMOS IMAGEN NODULAR EN MAMA DERECHA DESCRITO EN MAMOGRAFÍA ANTERIOR DE FECHA 25-01-18.
CONCLUSIÓN:
- CALCIFICACIONES CON CARACTERES BENIGNOS EN AMBAS MAMAS.
- BI-RADS 2 (Según la ACR).
RECOMENDACIONES:
- SE SUGIERE CORRELACIÓN CON ECOGRAFÍA MAMARIA DEBIDO AL ANTEDECENTE DE LA PACIENTE Y CONTROL MAMOGRÁFICO ANUAL.